EDAD: 54 años
MOTIVO: Control
ANTECEDENTES FAMILIARES: No
TERAPIA HORMONAL: T4
FUM: hace 10 años
NÚMERO DE HIJOS: 4

MAMOGRAFÍA DIGITALIZADA BILATERAL CRÁNEO-CAUDAL Y MEDIO LATERAL OBLÍCUAS
No se observan alteraciones cutáneas ni del pezón.
Las mamas están compuestas por sectores dispersos de densidad fibroglandular (ACR tipo b).
En el CSE, plano medio de la mama izquierda, se visualiza una opacidad nodular ovalada, isodensa y de margen oscurecido, de 6 mm de diámetro mayor, no descrita en mamografía anterior.
Se evidencian calcificaciones vasculares incipientes en ambas mamas.
No se observan calcificaciones sospechosas de malignidad.
Imágenes nodulares con caracteres ganglionares en ambas regiones pectoaxilares, el del lado derecho parcialmente visualizado.
CONCLUSIÓN Y VALORACIÓN:
- Opacidad nodular de naturaleza a determinar en la mama izquierda.
- Calcificaciones con caracteres benignos en ambas mamas.
- BI-RADS ® 0 (según la ACR). Requerirá de estudio complementario.
RECOMENDACIONES:
- Se sugiere ecografía mamaria para posterior recategorización.